EDAD: 55 años
MOTIVO DEL ESTUDIO: Control
ANTECEDENTES FAMILIARES: No
TERAPIA HORMONAL: T4
ÚLTIMA MENSTRUACIÓN: hace 11 años
NÚMERO DE HIJOS: 0

MAMOGRAFÍA DIGITAL BILATERAL CRÁNEO-CAUDAL Y MEDIO LATERAL OBLÍCUAS
NO SE OBSERVAN ALTERACIONES CUTÁNEAS NI DEL MAMELÓN.-
LAS MAMAS SE PRESENTAN HETEROGÉNEAMENTE DENSAS EN AMBAS REGIONES RETROAREOLARES, QUE PODRÍA OCULTAR ALGUNOS NÓDULOS PEQUEÑOS, EL RESTO DE LAS DOS MAMAS SE COMPONE DE SECTORES DISPERSOS DE DENSIDAD FIBROGLANDULAR (MAMAS TIPO C).-
NO SE OBSERVAN  CALCIFICACIONES SOSPECHOSAS.-
SE VISUALIZAN CALCIFICACIONES REDONDEADAS Y PUNTIFORMES AISLADAS EN AMBAS MAMAS.-
IMÁGENES NODULARES CON CARACTERES GANGLIONARES, EN AMBAS REGIONES PECTOAXILARES.-
CONCLUSIÓN:
- MAMAS CON ÁREAS DENSAS.-
- CALCIFICACIONES CON CARACTERES BENIGNOS EN AMBAS MAMAS.-
- BI-RADS 2 (Según la ACR).-
RECOMENDACIONES:
- SE SUGIERE CORRELACIÓN CON ECOGRAFÍA MAMARIA DEBIDO AL PATRÓN MAMOGRÁFICO.-